Edad: 39 años
Motivo: Nódulo mamario - Cirugía de mama axilar izquierda
Antecedentes familiares: No
Tratamiento hormonal: No
FUM: hace más de 1 año
Hijos: 1
MAMOGRAFÍA DIGITAL BILATERAL CRÁNEO-CAUDAL Y MEDIO LATERAL OBLÍCUAS
NO SE OBSERVAN ALTERACIONES CUTÁNEAS NI DEL MAMELÓN.
LAS MAMAS SON MUY DENSAS, LO QUE DISMINUYE LA SENSIBILIDAD MAMOGRÁFICA (TIPO D).
NO SE OBSERVAN CALCIFICACIONES SOSPECHOSAS.
IMÁGENES NODULARES CON CARACTERES GANGLIONARES, EN AMBAS REGIONES PECTOAXILARES.
SIN CAMBIOS SIGNIFICATIVOS CON RESPECTO A MAMOGRAFÍA ANTERIOR REALIZADA EL 08-04-21 EN ESTE MISMO SERVICIO.
CONCLUSIÓN:
- MAMAS DENSAS.
- BI-RADS 1 (Según la ACR).
RECOMENDACIONES:
- SE SUGIERE ECOGRAFÍA MAMARIA DEBIDO AL PATRÓN MAMOGRÁFICO Y AL ANTECEDENTE DE LA PACIENTE Y CONTROLES SEGÚN CRITERIO DEL MÉDICO TRATANTE.